Edad: 45 años
Motivo: Mamas con prótesis
Historia familiar: No
Terapia hormonal: No
FUM: este mes
Hijos: 3
MAMOGRAFÍA DIGITALIZADA BILATERAL CRÁNEO-CAUDAL Y MEDIO LATERAL OBLÍCUAS Y TÉCNICA DE EKLUND EN INCIDENCIAS CC
Mamas con prótesis de ubicación retropectoral.
Las mamas se presentan heterogéneamente densas que podría ocultar algunos nódulos pequeños (ACR tipo c).
Se observa retracción cutánea periareolar con ligera distorsión de la arquitectura parenquimatosa retroareolar bilateral, a correlacionar con antecedente quirúrgico.
Los implantes se presentan íntegros, sin deformaciones ni desplazamientos.
Se evidencian calcificaciones puntiformes aisladas en ambas mamas.
No se observan calcificaciones sospechosas de malignidad.
Imágenes nodulares con caracteres ganglionares en ambas regiones pectoaxilares.
En ambas regiones pectoaxilares impresiona estroma mamario, compatible con mama supernumeraria Tipo IV (clasificación de Kajava).
No se cuenta con estudios previos para informe comparativo.
CONCLUSIÓN Y VALORACIÓN:
- Prótesis mamaria bilateral, sin alteraciones llamativas.
- Mamas con áreas densas.
- Áreas de distorsión parenquimatosa retroareolar bilateral, en probable relación a cambios posquirúrgicos.
- Calcificaciones con caracteres benignos en ambas mamas.
- Imagen sugerente de mama axilar bilateral.
- BI-RADS ® 2 (según la ACR).
RECOMENDACIONES:
- Se sugiere correlación con ecografía mamaria y control mamográfico según criterio del médico tratante.